EDAD: 48 años
MOTIVO: Control
HISTORIA FAMILIAR: Prima(s)
TRATAMIENTO HORMONAL: No
ÚLTIMA MENSTRUACIÓN: este mes
HIJOS: 1

MAMOGRAFÍA DIGITALIZADA BILATERAL CRÁNEO-CAUDAL Y MEDIO LATERAL OBLÍCUAS
No se observan alteraciones cutáneas ni del pezón.
Las mamas se presentan heterogéneamente densas que podría ocultar algunos nódulos pequeños (mamas tipo c).
En el CSE, plano posterior de la mama derecha, se visualiza una imagen nodular ovalada, isodensa, circunscrita, de 12 mm de diámetro mayor, ligeramente aumentada de tamaño en relación a mamografía del 2020 y no descrita en informe de estudio del 2022.
No se observan calcificaciones sospechosas.
Imágenes nodulares con caracteres ganglionares en ambas regiones pectoaxilares.
CONCLUSIÓN:
- Mamas con áreas densas.
- Imagen nodular de naturaleza a determinar en la mama derecha.
- Bi-rads 0 (según la ACR). Requerirá de estudio complementario.
RECOMENDACIONES:
- Se sugiere ecografía mamaria para posterior recategorización.